EDAD: 63 años
MOTIVO: Primer control mamográfico
ANTECEDENTES FAMILIARES: No
TRATAMIENTO HORMONAL: T4
ÚLTIMA MENSTRUACIÓN: hace 6 años
HIJOS: 0
MAMOGRAFÍA DIGITALIZADA BILATERAL CRÁNEO-CAUDAL Y MEDIO LATERAL OBLÍCUAS
LAS MAMAS SE PRESENTAN HETEROGÉNEAMENTE DENSAS QUE PODRÍA OCULTAR ALGUNOS NÓDULOS PEQUEÑOS (MAMAS TIPO C).
IMPRESIONA ESTROMA MAMARIO CON PATRÓN RETICULAR DIFUSO Y ENGROSAMIENTO CUTÁNEO BILATERAL, EN PROBABLE RELACIÓN A EDEMA.
SE OBSERVAN CALCIFICACIONES VASCULARES EN AMBAS MAMAS.
LAS REGIONES PECTOAXILARES FUERON ESCASAMENTE ABARCADAS.
CONCLUSIÓN:
- BI-RADS 0 (Según la ACR). Requerirá de estudio complementario.
RECOMENDACIONES:
- SE SUGIERE CORRELACIÓN CON ECOGRAFÍA MAMARIA PARA POSTERIOR RECATEGORIZACIÓN.